Edad: 50 años
Motivo: Control
Historia familiar: No
Tratamiento hormonal: No
FUM: el mes pasado
Número de hijos: 3
MAMOGRAFÍA DIGITALIZADA BILATERAL CRÁNEO-CAUDAL Y MEDIO LATERAL OBLÍCUAS
No se observan alteraciones cutáneas ni del pezón.
Las mamas se presentan heterogéneamente densas que podría ocultar algunos nódulos pequeños (mamas tipo c).
En ambas mamas impresionan algunas opacidades nodulares ovaladas, isodensas y de márgenes oscurecidos, que miden entre 4 y 12 mm de diámetro mayor, sin cambios significativos con respecto a mamografía anterior.
No se observan calcificaciones sospechosas.
Se visualizan calcificaciones puntiformes aisladas en ambas mamas.
Imágenes nodulares con caracteres ganglionares en ambas regiones pectoaxilares.
CONCLUSIÓN:
- Mamas con áreas densas.
- Calcificaciones con caracteres benignos en ambas mamas.
- Opacidades nodulares en ambas mamas, las cuales según última ecografía mamaria con que contamos, corresponderían a quistes simples dispersos. Bi-rads 2 (según la ACR).
RECOMENDACIONES:
- Se sugiere correlación con ecografía mamaria actualizada y controles según criterio del médico tratante.